Edad: 67 años
Motivo: Control
Historia familiar: No
Tratamiento hormonal: No
Última menstruación: hace 14 años
Hijos: 11

MAMOGRAFÍA DIGITALIZADA BILATERAL CRÁNEO-CAUDAL Y MEDIO LATERAL OBLÍCUAS
No se observan alteraciones cutáneas ni del pezón.
Las mamas están compuestas por sectores dispersos de densidad fibroglandular (ACR tipo b).
Se evidencian calcificaciones vasculares en ambas mamas.
No se visualizan calcificaciones sospechosas de malignidad.
Imágenes nodulares con caracteres ganglionares en ambas regiones pectoaxilares.
Sin cambios significativos con respecto a mamografía anterior.
Última ecografía mamaria con la que contamos informa mamas ecográficamente normales.
CONCLUSIÓN Y VALORACIÓN:
- Calcificaciones con caracteres benignos en ambas mamas.
- BI-RADS ® 2 (según la ACR).
RECOMENDACIONES:
- Se sugiere correlación con ecografía mamaria actualizada y control mamográfico anual.